Edad: 73 años
Indicación: Agenesia mamaria izquierda – Control de mama derecha
Antecedentes familiares: No
Tratamiento hormonal: No
FUM: hace 29 años
Hijos: 1

MAMOGRAFÍA DIGITAL DERECHA CRÁNEO-CAUDAL Y MEDIO LATERAL OBLÍCUAS
PACIENTE CON AGENESIA MAMARIA IZQUIERDA.
NO SE OBSERVAN ALTERACIONES CUTÁNEAS NI DEL MAMELÓN.
LA MAMA ESTÁ COMPUESTA POR SECTORES DISPERSOS DE DENSIDAD FIBROGLANDULAR, OBSERVÁNDOSE UN ÁREA DE MAYOR CONFLUENCIA ESTROMAL EN LA UNIÓN DE CUADRANTES EXTERNOS (MAMA TIPO B).
NO SE OBSERVAN CALCIFICACIONES SOSPECHOSAS.
SE VISUALIZAN CALCIFICACIONES REDONDEADAS AISLADAS.
IMÁGENES NODULARES CON CARACTERES GANGLIONARES EN LA REGIÓN PECTOAXILAR.
CONCLUSIÓN:
- CALCIFICACIONES CON CARACTERES BENIGNOS.
- BI-RADS 2 (Según la ACR).
RECOMENDACIONES:
- SE SUGIERE CORRELACIÓN CON ECOGRAFÍA MAMARIA Y CONTROL MAMOGRÁFICO ANUAL.